Edad: 59 años
Motivo del estudio: Cirugía conservadora de mama derecha por Cancer
Antecedentes familiares: No
Tratamiento hormonal: No
Última menstruación: hace 13 años
Número de hijos: 3

MAMOGRAFÍA DIGITALIZADA BILATERAL CRÁNEO-CAUDAL Y MEDIO LATERAL OBLÍCUAS
Las mamas están compuestas por tejido adiposo casi en su totalidad (ACR tipo a).
En el CSE de la mama derecha, se visualiza retracción cutánea y distorsión de la arquitectura parenquimatosa a ese nivel, asociada a una calcificación grosera y a ligero engrosamiento cutáneo periareolar, a correlacionar con antecedente quirúrgico.
No se observan calcificaciones sospechosas de malignidad.
Se evidencian calcificaciones puntiformes aisladas en ambas mamas y anulares en la mama derecha.
Imágenes nodulares con caracteres ganglionares en la región pectoaxilar izquierda.
Región pectoaxilar derecha libre y con retracción cutánea, en relación a cirugía anterior.
Sin cambios significativos con respecto a última mamografía.
Ecografía mamaria previa informa distorsión de la arquitectura en mama derecha.
CONCLUSIÓN Y VALORACIÓN:
- Área de distorsión parenquimatosa en mama derecha, en probable relación a cambios posquirúrgicos.
- Calcificaciones con caracteres benignos en ambas mamas.
- BI-RADS ® 2 (según la ACR).
RECOMENDACIONES:
- Se sugiere control anual.